Edad: 53 años
Motivo del estudio: Control
Antecedentes familiares: No
Tratamiento hormonal: No
FUM: el mes pasado
Hijos: 3

MAMOGRAFÍA DIGITALIZADA BILATERAL CRÁNEO-CAUDAL Y MEDIO LATERAL OBLÍCUAS
No se observan alteraciones cutáneas ni del pezón.
Las mamas están compuestas por sectores dispersos de densidad fibroglandular (tipo b).
En el CSE, plano posterior de ambas mamas, se visualizan cuatro pequeñas imágenes nodulares ovaladas, isodensas, circunscritas, una en el lado derecho, de 6 mm y tres en el lado izquierdo, de 3, 4 y 5 mm de diámetro mayor, con caracteres de ganglios linfáticos intramamarios.
No se observan calcificaciones sospechosas.
Se evidencian calcificaciones vasculares incipientes y puntiformes aisladas en ambas mamas.
Imágenes nodulares con caracteres ganglionares en ambas regiones pectoaxilares.
Sin cambios significativos con respecto a mamografía anterior.
CONCLUSIÓN:
- Imágenes nodulares con caracteres de GLI en ambas mamas.
- Calcificaciones con caracteres benignos en ambas mamas.
- Bi-rads 2 (según la ACR).
RECOMENDACIONES:
- Se sugiere control anual.